Edad: 48 años
Motivo: Control
Antecedentes familiares: No
Tratamiento hormonal: No
Última menstruación: hace 10 meses
Hijos: 2

MAMOGRAFÍA DIGITALIZADA BILATERAL CRÁNEO-CAUDAL Y MEDIO LATERAL OBLÍCUAS
No se observan alteraciones cutáneas ni del pezón.
Las mamas están compuestas por sectores dispersos de densidad fibroglandular (ACR tipo b).
No se visualizan calcificaciones sospechosas de malignidad.
Imágenes nodulares con caracteres ganglionares en ambas regiones pectoaxilares.
No se cuenta con estudios anteriores para informe comparativo.
CONCLUSIÓN Y VALORACIÓN:
- Mamografía dentro de los parámetros normales para la edad de la paciente.
- BI-RADS ® 1 (según la ACR).
RECOMENDACIONES:
- Se sugiere control anual.